Edad: 57 años
Motivo del estudio: Control
Antecedentes familiares: Tía(s)
Terapia hormonal: No
FUM: hace 10 años
Número de hijos: 3

MAMOGRAFÍA DIGITALIZADA BILATERAL CRÁNEO-CAUDAL Y MEDIO LATERAL OBLÍCUAS
No se observan alteraciones cutáneas ni del pezón.
Las mamas están compuestas por sectores dispersos de densidad fibroglandular (ACR tipo b).
En la mama izquierda, impresionan áreas de mayor densidad, que podrían corresponder a confluencias de tejido glandular. Se observan, además, algunas opacidades nodulares ovaladas, isodensas y de márgenes oscurecidos, que miden entre 4 y 6 mm de diámetro mayor, ya delimitadas en mamografía anterior.
Se visualizan calcificaciones puntiformes aisladas en ambas mamas.
No se observan calcificaciones sospechosas de malignidad.
Imágenes nodulares con caracteres ganglionares, en ambas regiones pectoaxilares.
IMPRESIÓN DIAGNÓSTICA Y VALORACIÓN:
- Opacidades nodulares de naturaleza a determinar en la mama izquierda.
- Calcificaciones con caracteres benignos en ambas mamas.
- BI-RADS ® 0 (según la ACR). Requerirá de estudio complementario.
RECOMENDACIONES:
- Se sugiere correlación con ecografía mamaria para posterior recategorización.